EDAD: 45 años
MOTIVO DEL ESTUDIO: Control
HISTORIA FAMILIAR: No
TERAPIA HORMONAL: No
ÚLTIMA MENSTRUACIÓN: hace 4 meses
HIJOS: 0
MAMOGRAFÍA DIGITAL BILATERAL CRÁNEO-CAUDAL Y MEDIO LATERAL OBLÍCUAS
NO SE OBSERVAN ALTERACIONES CUTÁNEAS NI DEL MAMELÓN.-
LAS MAMAS SE PRESENTAN HETEROGÉNEAMENTE DENSAS Y CON PATRÓN MICRONODULAR (MAMAS TIPO C).
NO SE OBSERVAN CALCIFICACIONES SOSPECHOSAS.
SE VISUALIZAN CALCIFICACIONES PUNTIFORMES AISLADAS EN AMBAS MAMAS.-
IMÁGENES NODULARES CON CARACTERES GANGLIONARES EN AMBAS REGIONES PECTOAXILARES.-
CONCLUSIÓN:
- MAMAS CON ÁREAS DENSAS Y PATRÓN MICRONODULAR.-
- CALCIFICACIONES CON CARACTERES BENIGNOS EN AMBAS MAMAS.-
- BI-RADS 2 (Según la ACR).
RECOMENDACIONES:
- SE SUGIERE CORRELACIÓN CON ECOGRAFÍA MAMARIA DEBIDO AL PATRÓN MAMOGRÁFICO.